Edad: 76 años
Motivo: Control
Historia familiar: No
Terapia hormonal: No
FUM: hace 26 años
Número de hijos: 10
MAMOGRAFÍA DIGITAL BILATERAL CRÁNEO-CAUDAL Y MEDIO LATERAL OBLÍCUAS
NO SE OBSERVAN ALTERACIONES CUTÁNEAS NI DEL MAMELÓN.
LAS MAMAS ESTÁN COMPUESTAS POR TEJIDO ADIPOSO CASI EN SU TOTALIDAD (MAMAS TIPO A).
EN LA REGIÓN RETROAREOLAR DE LA MAMA IZQUIERDA, SE VISUALIZA UN ÁREA DE ASIMETRÍA FOCAL, DE 30 MM DE DIÁMETRO, LA CUAL IMPRESIONA ESTAR FORMADA POR UN CONGLOMERADO DE NÓDULOS, ALGUNOS SUPERPUESTOS, QUE REQUERIRÁN DE EVALUACIÓN ECOGRÁFICA.
NO SE OBSERVAN CALCIFICACIONES SOSPECHOSAS.
SE EVIDENCIAN CALCIFICACIONES VASCULARES Y PUNTIFORMES AISLADAS EN AMBAS MAMAS.
IMAGEN NODULAR VISUALIZADO PARCIALMENTE, CON CARÁCTER GANGLIONAR, EN LA REGIÓN PECTOAXILAR IZQUIERDA.
CONCLUSIÓN:
- IMÁGENES NODULARES DE NATURALEZA A DETERMINAR EN MAMA IZQUIERDA.
- CALCIFICACIONES CON CARACTERES BENIGNOS EN AMBAS MAMAS.
- BI-RADS 0 (Según la ACR). Requerirá de estudio complementario.
RECOMENDACIONES:
- SE SUGIERE ECOGRAFÍA MAMARIA PARA POSTERIOR RECATEGORIZACIÓN.